Edad: 73 años
Motivo del estudio: Control
Historia familiar: No
Terapia hormonal: No
Última menstruación: hace 27 años
Número de hijos: 9

MAMOGRAFÍA DIGITALIZADA BILATERAL CRÁNEO-CAUDAL Y MEDIO LATERAL OBLÍCUAS
No se observan alteraciones cutáneas ni del pezón.
Las mamas están compuestas por tejido adiposo casi en su totalidad (ACR tipo a).
Se evidencian calcificaciones vasculares en ambas mamas.
No se visualizan calcificaciones sospechosas de malignidad.
Imágenes nodulares con caracteres ganglionares, en ambas regiones pectoaxilares.
No se cuenta con mamografía previa para informe comparativo.
CONCLUSIÓN Y VALORACIÓN:
- Calcificaciones con caracteres benignos en ambas mamas.
Ecografía mamaria con la que contamos informa mamas ecográficamente normales.
- BI-RADS ® 2 (según la ACR).
RECOMENDACIONES:
- Se sugiere control mamográfico anual.